Edad: 55 años
Indicación: Reducción mamaria bilateral
Antecedentes familiares: Madre
Tratamiento hormonal: No
Última menstruación: hace 5 años
Número de hijos: 3
MAMOGRAFÍA DIGITALIZADA BILATERAL CRÁNEO-CAUDAL Y MEDIO LATERAL OBLÍCUAS
LAS MAMAS ESTÁN COMPUESTAS POR SECTORES DISPERSOS DE DENSIDAD FIBROGLANDULAR (MAMAS TIPO B).
NO SE OBSERVAN CALCIFICACIONES SOSPECHOSAS.
SE VISUALIZAN CALCIFICACIONES VASCULARES INCIPIENTES Y ANULARES DIFUSAS CON CARACTERES DE CALCIFICACIONES CUTÁNEAS EN AMBAS MAMAS.
IMÁGENES NODULARES CON CARACTERES GANGLIONARES EN LA REGIÓN PECTOAXILAR IZQUIERDA.
SIN CAMBIOS SIGNIFICATIVOS CON RESPECTO A MAMOGRAFÍA ANTERIOR.
ECOGRAFÍA MAMARIA INFORMA MAMAS ECOGRÁFICAMENTE NORMALES.
CONCLUSIÓN:
- CALCIFICACIONES CON CARACTERES BENIGNOS EN AMBAS MAMAS.
- BI-RADS 2 (Según la ACR).
RECOMENDACIONES:
- SE SUGIERE CONTROL MAMOGRÁFICO ANUAL.